Edad: 43 años
Motivo del estudio: Nódulo palpable en mama derecha
Historia familiar: Tía(s)
Terapia hormonal: No
FUM: el mes pasado
Número de hijos: 4

MAMOGRAFÍA DIGITALIZADA BILATERAL CRÁNEO-CAUDAL Y MEDIO LATERAL OBLÍCUAS
No se observan alteraciones cutáneas ni del pezón.
Las mamas se presentan heterogéneamente densas que podría ocultar algunos nódulos pequeños (ACR tipo c).
En el CII, plano medio-posterior de la mama derecha, llama la atención una imagen nodular ovalada, hiperdensa, circunscrita, de aproximadamente 20 mm de diámetro mayor, la cual requerirá de evaluación ecográfico complementaria.
Se evidencian calcificaciones puntiformes aisladas en ambas mamas.
No se visualizan calcificaciones sospechosas de malignidad.
Imágenes nodulares visualizados parcialmente, con caracteres ganglionares, en ambas regiones pectoaxilares.
No se cuenta con estudios previos para informe comparativo.
CONCLUSIÓN Y VALORACIÓN:
- Mamas con áreas densas.
- Imagen nodular de naturaleza a determinar en la mama derecha.
- Calcificaciones con caracteres benignos en ambas mamas.
- BI-RADS ® 0 (según la ACR).
RECOMENDACIONES:
- Se sugiere ecografía mamaria para posterior recategorización.